Edad: 57 años
Indicación: Control
Antecedentes familiares: No
Terapia hormonal: No
FUM: hace 10 años
Hijos: 2

MAMOGRAFÍA DIGITALIZADA BILATERAL CRÁNEO-CAUDAL Y MEDIO LATERAL OBLÍCUAS
No se observan alteraciones cutáneas ni del pezón.
Las mamas están compuestas por sectores dispersos de densidad fibroglandular (mamas tipo b).
En el CSE, plano posterior de la mama derecha, se visualiza una imagen nodular ovalada, isodensa, circunscrita, de 5 mm de diámetro mayor (¿ganglio linfático intramamario?).
No se observan calcificaciones sospechosas.
Se evidencian calcificaciones puntiformes aisladas en ambas mamas.
Imágenes nodulares con caracteres ganglionares en la región pectoaxilar izquierda.
CONCLUSIÓN:
- Imagen nodular de naturaleza a determinar en la mama derecha.
- Calcificaciones con caracteres benignos en ambas mamas.
- Bi-rads 0 (según la ACR). Requerirá de estudio complementario.
RECOMENDACIONES:
- Se sugiere ecografía mamaria para posterior recategorización.